Edad: 40 años
Motivo del estudio: Tumoración palpable en mama izquierda
Historia familiar: No
Terapia hormonal: T4
Hijos: 6
MAMOGRAFÍA DIGITALIZADA BILATERAL CRÁNEO-CAUDAL Y MEDIO LATERAL OBLÍCUAS
No se observan alteraciones cutáneas ni del pezón.
Las mamas se presentan heterogéneamente densas que podría ocultar algunos nódulos pequeños (ACR tipo c).
En el CSI, plano medio de la mama izquierda, se visualiza una imagen nodular ovalada, isodensa y de márgenes oscurecidos, que mide 18 mm de diámetro mayor.
No se visualizan calcificaciones sospechosas de malignidad.
Imágenes nodulares con caracteres ganglionares en ambas regiones pectoaxilares.
No se cuenta con estudios previos para informe comparativo.
CONCLUSIÓN Y VALORACIÓN:
- Mamas con áreas densas.
- Imagen nodular de naturaleza a determinar en la mama izquierda.
- BI-RADS ® 0 (según la ACR).
RECOMENDACIONES:
- Se sugiere ecografía mamaria para posterior recategorización.